EDAD: 49 años
INDICACIÓN: Cirugía conservadora de mama derecha por Cancer
HISTORIA FAMILIAR: No
TRATAMIENTO HORMONAL: No
FUM: hace 2 años
NÚMERO DE HIJOS: 0

MAMOGRAFÍA DIGITAL BILATERAL CRÁNEO-CAUDAL Y MEDIO LATERAL OBLÍCUAS
LAS MAMAS SE PRESENTAN HETEROGÉNEAMENTE DENSAS QUE PODRÍA OCULTAR ALGUNOS NÓDULOS PEQUEÑOS (MAMAS TIPO C).
EN LA REGIÓN PEXTOAXILAR Y CII DE LA MAMA DERECHA, SE VISUALIZA RETRACCIÓN CUTÁNEA, CON DISTORSIÓN DE LA ARQUITECTURA PARENQUIMATOSA, ASOCIADA A ENGROSAMIENTO CUTÁNEO, A CORRELACIONAR CON ANTECEDENTE QUIRÚRGICO.
NO SE OBSERVAN CALCIFICACIONES SOSPECHOSAS.
SE EVIDENCIAN CALCIFICACIONES PUNTIFORMES AISLADAS EN AMBAS MAMAS Y ANULARES EN LA MAMA IZQUIERDA.
IMÁGENES NODULARES CON CARACTERES GANGLIONARES EN LA REGIÓN PECTOAXILAR IZQUIERDA.
ECOGRAFÍA MAMARIA REALIZADA EN FECHA 07-06-21 INFORMA MAMA DERECHA CON MODIFICACIONES POSQUIRÚRGICAS.
CONCLUSIÓN:
- MAMAS CON ÁREAS DENSAS.
- ÁREA DE DISTORSIÓN PARENQUIMATOSA EN MAMA DERECHA, EN PROBABLE RELACIÓN A CAMBIOS POSQUIRÚRGICOS.
- CALCIFICACIONES CON CARACTERES BENIGNOS EN AMBAS MAMAS.
- BI-RADS 2 (Según la ACR).
RECOMENDACIONES:
- SE SUGIERE CORRELACIÓN CON ECOGRAFÍA MAMARIA ACTUALIZADA Y CONTROLES SEGÚN CRITERIO DEL MÉDICO TRATANTE.